EDAD: 37 años
MOTIVO DEL ESTUDIO: Control
HISTORIA FAMILIAR: Tía(s)
TERAPIA HORMONAL: No
FUM: este mes
HIJOS: 0

MAMOGRAFÍA DIGITAL BILATERAL CRÁNEO-CAUDAL Y MEDIO LATERAL OBLÍCUAS
NO SE OBSERVAN ALTERACIONES CUTÁNEAS NI DEL MAMELÓN.
LAS MAMAS SON MUY DENSAS, LO QUE DISMINUYE LA SENSIBILIDAD MAMOGRÁFICA (TIPO D).
NO SE OBSERVAN CALCIFICACIONES SOSPECHOSAS.
SE VISUALIZAN CALCIFICACIONES PUNTIFORMES AISLADAS EN AMBAS MAMAS.
IMAGEN NODULAR VISUALIZADA PARCIALMENTE, CON CARÁCTER GANGLIONAR, EN LA REGIÓN PECTOAXILAR DERECHA.
SIN CAMBIOS SIGNIFICATIVOS CON RESPECTO A MAMOGRAFÍA ANTERIOR DE FECHA 11-02-19.
CONCLUSIÓN:
- MAMAS DENSAS.
- CALCIFICACIONES CON CARACTERES BENIGNOS EN AMBAS MAMAS.
- BI-RADS 2 (Según la ACR).
RECOMENDACIONES:
- SE SUGIERE ECOGRAFÍA MAMARIA DEBIDO AL PATRÓN MAMOGRÁFICO.